Edad: 41 años
Motivo del estudio: Primer control mamográfico
Historia familiar: Tía(s)
Terapia hormonal: No
FUM: este mes
Número de hijos: 0
MAMOGRAFÍA DIGITALIZADA BILATERAL CRÁNEO-CAUDAL Y MEDIO LATERAL OBLÍCUAS
NO SE OBSERVAN ALTERACIONES CUTÁNEAS NI DEL PEZÓN.
LAS MAMAS SE PRESENTAN HETEROGÉNEAMENTE DENSAS QUE PODRÍA OCULTAR ALGUNOS NÓDULOS PEQUEÑOS (MAMAS TIPO C).
EN AMBAS MAMAS SE VISUALIZAN VARIAS IMÁGENES NODULARES OVALADAS, ISODENSA, ALGUNAS CIRCUNSCRITAS Y OTRAS DE MÁRGENES OSCURECIDOS, LA DE MAYOR TAMAÑO SE UBICA EN EL CII, PLANO MEDIO-POSTERIOR DE LA MAMA DERECHA, Y MIDE 21 MM DE DIÁMETRO MAYOR.
EN EL CSE, PLANO POSTERIOR DE LA MAMA DERECHA, SE OBSERVA UNA IMAGEN NODULAR OVALADA, ISODENSA, CIRCUNSCRITA, DE 5 MM DE DIÁMETRO MAYOR, CON CARACTERES DE GANGLIO LINFÁTICO INTRAMAMARIO.
SE EVIDENCIAN CALCIFICACIONES REDONDEADAS EN AMBAS MAMAS.
IMÁGENES NODULARES CON CARACTERES GANGLIONARES EN LA REGIÓN PECTOAXILAR IZQUIERDA.
CONCLUSIÓN:
- MAMAS CON ÁREAS DENSAS.
- IMÁGENES NODULARES DE NATURALEZA A DETERMINAR EN AMBAS MAMAS.
- IMAGEN NODULAR CON CARÁCTER DE GLI EN LA MAMA DERECHA.
- CALCIFICACIONES EN AMBAS MAMAS.
- BI-RADS 0 (Según la ACR). Requerirá de estudio complementario.
RECOMENDACIONES:
- SE SUGIERE ECOGRAFÍA MAMARIA PARA POSTERIOR RECATEGORIZACIÓN.